Edad: 44 años
Indicación: Control
Historia familiar: No
Terapia hormonal: No
FUM: el mes pasado
Número de hijos: 1
MAMOGRAFÍA DIGITAL BILATERAL CRÁNEO-CAUDAL Y MEDIO LATERAL OBLÍCUAS
NO SE OBSERVAN ALTERACIONES CUTÁNEAS NI DEL MAMELÓN.
LAS MAMAS SE PRESENTAN HETEROGÉNEAMENTE DENSAS QUE PODRÍA OCULTAR ALGUNOS NÓDULOS PEQUEÑOS (MAMAS TIPO C).
EN AMBAS MAMAS SE VISUALIZAN ALGUNAS IMÁGENES NODULARES OVALADAS, ISODENSAS Y DE MÁRGENES OSCURECIDOS, QUE MIDEN ENTRE 3 Y 8 MM DE DIÁMETRO MAYOR, LA MAYORÍA DE ELLAS ASOCIADAS A CALCIFICACIONES GROSERAS, COMPATIBLES CON FIBROADENOMAS INVOLUTIVOS.
IMÁGENES NODULARES CON CARACTERES GANGLIONARES EN LA REGIÓN PECTOAXILAR DERECHA.
ECOGRAFÍA MAMARIA REALIZADA EN FECHA 08-10-21 INFORMA ESTUDIO DENTRO DE LOS PARÁMETROS NORMALES.
CONCLUSIÓN:
-  MAMAS CON ÁREAS DENSAS.
- IMÁGENES NODULARES EN AMBAS MAMAS, COMPATIBLES CON FIBROADENOMAS CALCIFICADOS.
-  BI-RADS 2 (Según la ACR).
RECOMENDACIONES:
- SE SUGIERE CORRELACIÓN CON ECOGRAFÍA MAMARIA ACTUALIZADA.